Edad: 45 años
Motivo del estudio: Control
Antecedentes familiares: No
Terapia hormonal: No
Última menstruación: hace 2 meses
Número de hijos: 1
MAMOGRAFÍA DIGITAL BILATERAL CRÁNEO-CAUDAL Y MEDIO LATERAL OBLÍCUAS
NO SE OBSERVAN ALTERACIONES CUTÁNEAS NI DEL MAMELÓN.
LAS MAMAS SE PRESENTAN HETEROGÉNEAMENTE DENSAS QUE PODRÍA OCULTAR ALGUNOS NÓDULOS PEQUEÑOS (MAMAS TIPO C).
EN EL CII, PLANO MEDIO DE LA MAMA IZQUIERDA, CON PROYECCIÓN PERIFÉRICA, SE VISUALIZA UNA IMAGEN NODULAR OVALADA, ISODENSA, CIRCUNSCRITA, DE 6 MM DE DIÁMETRO MAYOR, LA CUAL SEGÚN LA ECTOSCOPÍA CORRESPONDERÍA A NEVUS CUTÁNEO.
NO SE OBSERVAN CALCIFICACIONES SOSPECHOSAS.
SE VISUALIZAN CALCIFICACIONES PUNTIFORMES AISLADAS EN AMBAS MAMAS.
EN LA REGIÓN PECTOAXILAR IZQUIRDA SE OBSERVA ESTROMA MAMARIO, COMPATIBLE CON MAMA SUPERNUMERARIA TIPO IV (CLASIFICACIÓN DE KAJAVA).
IMÁGENES NODULARES CON CARACTERES GANGLIONARES EN AMBAS REGIONES PECTOAXILARES.
SIN CAMBIOS SIGNIFICATIVOS CON RESPECTO A MAMOGRAFÍA ANTERIOR REALIZADA EL 31-10-20.
CONCLUSIÓN:
- MAMAS CON ÁREAS DENSAS.
- CALCIFICACIONES CON CARACTERES BENIGNOS EN AMBAS MAMAS.
- IMAGEN COMPATIBLE CON MAMA AXILAR IZQUIERDA.
- BI-RADS 2 (Según la ACR).
RECOMENDACIONES:
- SE SUGIERE CORRELACIÓN CON ECOGRAFÍA MAMARIA DEBIDO AL PATRÓN MAMOGRÁFICO Y CONTROL ANUAL.